Edad: 66 años
Motivo: Control
Antecedentes familiares: No
Tratamiento hormonal: T4
FUM: hace 20 años
Hijos: 2

MAMOGRAFÍA DIGITALIZADA BILATERAL CRÁNEO-CAUDAL Y MEDIO LATERAL OBLÍCUAS
NO SE OBSERVAN ALTERACIONES CUTÁNEAS NI DEL PEZÓN.
LAS MAMAS ESTÁN COMPUESTAS POR TEJIDO ADIPOSO CASI EN SU TOTALIDAD (TIPO A).
NO SE OBSERVAN CALCIFICACIONES SOSPECHOSAS.
SE EVIDENCIAN CALCIFICACIONES VASCULARES INCIPIENTES Y REDONDEADAS AISLADAS EN AMBAS MAMAS.
IMÁGENES NODULARES CON CARACTERES GANGLIONARES, EN AMBAS REGIONES PECTOAXILARES.
SIN CAMBIOS SIGNIFICATIVOS CON RESPECTO A MAMOGRAFÍA ANTERIOR.
CONCLUSIÓN:
- CALCIFICACIONES CON CARACTERES BENIGNOS EN AMBAS MAMAS.
- BI-RADS 2 (Según la ACR).
RECOMENDACIONES:
- SE SUGIERE CONTROL MAMOGRÁFICO ANUAL.